Edad: 57 años
Motivo: Control
Antecedentes familiares: No
Terapia hormonal: No
Última menstruación: hace 6 años
Hijos: 1
MAMOGRAFÍA DIGITAL BILATERAL CRÁNEO-CAUDAL Y MEDIO LATERAL OBLÍCUAS
NO SE OBSERVAN ALTERACIONES CUTÁNEAS NI DEL MAMELÓN.
LAS MAMAS ESTÁN COMPUESTAS POR SECTORES DISPERSOS DE DENSIDAD FIBROGLANDULAR (MAMAS TIPO B).
EN EL CSE, PLANO MEDIO DE LA MAMA IZQUIERDA, SE VISUALIZA UNA IMAGEN NODULAR OVALADA, ISODENSA, CIRCUNSCRITA, DE 10 MM DE DIÁMETRO MAYOR (¿GANGLIO LINFÁTICO INTRAMAMARIO?).
EN LA REGIÓN RETROAREOLAR, PLANO ANTERIOR TAMBIÉN DE LA MAMA IZQUIERDA, IMPRESIONA UN ÁREA DE ASIMETRÍA FOCAL, NO DESCRITA EN MAMOGRAFÍA ANTERIOR, Y LA CUAL REQUERIRÁ DE EVALUACIÓN COMPLEMENTARIA.
NO SE OBSERVAN CALCIFICACIONES SOSPECHOSAS.
SE EVIDENCIAN CALCIFICACIONES PUNTIFORMES AISLADAS EN AMBAS MAMAS.
LAS REGIONES PECTOAXILARES ABARCADAS SE PRESENTAN LIBRES.
CONCLUSIÓN:
- IMAGEN NODULAR DE NATURALEZA A DETERMINAR EN MAMA IZQUIERDA.
- ÁREA DE ASIMETRÍA FOCAL RETROAREOLAR EN MAMA IZQUIERDA.
- CALCIFICACIONES CON CARACTERES BENIGNOS EN AMBAS MAMAS.
- BI-RADS 0 (Según la ACR). Requerirá de estudio complementario.
RECOMENDACIONES:
- SE SUGIERE ECOGRAFÍA MAMARIA PARA POSTERIOR RECATEGORIZACIÓN.